Edad: 48 años
Motivo del estudio: Control
Antecedentes familiares: No
Tratamiento hormonal: ACO
Última menstruación: este mes

MAMOGRAFÍA DIGITALIZADA BILATERAL CRÁNEO-CAUDAL Y MEDIO LATERAL OBLÍCUAS
No se observan alteraciones cutáneas ni del pezón.
Las mamas están compuestas por sectores dispersos de densidad fibroglandular (ACR tipo b).
Se evidencian calcificaciones vasculares incipientes en ambas mamas.
No se visualizan calcificaciones sospechosas de malignidad.
Imágenes nodulares con caracteres ganglionares en ambas regiones pectoaxilares.
CONCLUSIÓN:
- Calcificaciones con caracteres benignos en ambas mamas.
Última ecografía mamaria con la que contamos informa formaciones quísticas simples en la mama derecha.
- En confrontación mamográfica y ecográfica, corresponde a BI-RADS ® 2 (según la ACR).
RECOMENDACIONES:
- Se sugiere control anual.